Edad: 64 años
Motivo: Control
Historia familiar: No
Tratamiento hormonal: No
Última menstruación: hace 16 años
Número de hijos: 4

MAMOGRAFÍA DIGITAL BILATERAL CRÁNEO-CAUDAL Y MEDIO LATERAL OBLÍCUAS
NO SE OBSERVAN ALTERACIONES CUTÁNEAS NI DEL MAMELÓN.
LAS MAMAS ESTÁN COMPUESTAS POR SECTORES DISPERSOS DE DENSIDAD FIBROGLANDULAR, OBSERVÁNDOSE MAYOR CONFLUENCIA ESTROMAL EN AMBOS CUADRANTES SUPEROEXTERNOS (TIPO B).
EN EL CSE, PLANO POSTERIOR DE LA MAMA DERECHA, SE VISUALIZA UN ÁREA DE ASIMETRÍA FOCAL, LA CUAL PODRÍA CORRESPONDER A UNA SUPERPOSICIÓN ESTROMAL Y NO PRESENTA CAMBIOS EN RELACIÓN A ESTUDIOS SIMILARES ANTERIORES DEL 2017 Y 2019.
NO SE OBSERVAN CALCIFICACIONES SOSPECHOSAS.
SE EVIDENCIAN CALCIFICACIONES ANULARES Y PUNTIFORMES AISLADAS EN AMBAS MAMAS.
LAS REGIONES PECTOAXILARES ABARCADAS SE PRESENTAN LIBRES.
ECOGRAFÍA MAMARIA REALIZADA EN FECHA 29-10-19 INFORMA ESTUDIO DENTRO DE LOS PARÁMETROS NORMALES.
CONCLUSIÓN:
- ÁREA DE ASIMETRÍA FOCAL EN MAMA DERECHA YA CONOCIDA Y SIN CAMBIOS.
- CALCIFICACIONES CON CARACTERES BENIGNOS EN AMBAS MAMAS.
- BI-RADS 2 (Según la ACR).
RECOMENDACIONES:
- SE SUGIERE CORRELACIÓN CON ECOGRAFÍA MAMARIA ACTUALIZADA Y CONTROLES HABITUALES.